Edad: 44 años
Indicación: Reducción mamaria bilateral
Antecedentes familiares: No
Terapia hormonal: No
Última menstruación: este mes
Número de hijos: 3

MAMOGRAFÍA DIGITALIZADA BILATERAL CRÁNEO-CAUDAL Y MEDIO LATERAL OBLÍCUAS
Las mamas se presentan heterogéneamente densas que podría ocultar algunos nódulos pequeños (ACR tipo c).
En ambas mamas impresionan áreas de distorsión parenquimatosa, a correlacionar con antecedente quirúrgico de la paciente.
Se evidencian calcificaciones puntiformes aisladas en ambas mamas.
No se visualizan calcificaciones sospechosas de malignidad.
Imágenes nodulares con caracteres ganglionares en ambas regiones pectoaxilares.
No se cuenta con estudios previos para informe comparativo.
CONCLUSIÓN Y VALORACIÓN:
- Mamas con áreas densas.
- Áreas de distorsión parenquimatosa en ambas mamas, en probable relación a cambios posquirúrgicos.
- Calcificaciones con caracteres benignos en ambas mamas.
- BI-RADS ® 2 (según la ACR).
RECOMENDACIONES:
- Se sugiere correlación con ecografía mamaria debido al patrón mamográfico y control mamográfico anual.